Edad: 41 años
Motivo: Nódulo en mama izquierda
Antecedentes familiares: No
Tratamiento hormonal: No
Hijos: 2

MAMOGRAFÍA DIGITAL BILATERAL CRÁNEO-CAUDAL Y MEDIO LATERAL OBLÍCUAS Y TÉCNICA DE EKLUND EN INCIDENCIA CC
Mamas con prótesis de ubicación retroglandular.
Las mamas están compuestas por sectores dispersos de densidad fibroglandular (tipo b).
Los implantes se presentan íntegros, sin deformaciones ni desplazamientos.
No se observan calcificaciones sospechosas.
Se visualizan calcificaciones puntiformes aisladas en ambas mamas.
Imágenes nodulares con caracteres ganglionares en ambas regiones pectoaxilares.
Sin cambios significativos con respecto a mamografía anterior realizada el 22-07-21.
Ecografía mamaria del 29-07-21 informa estudio dentro de los parámetros normales.
CONCLUSIÓN:
-   MAMAS CON PROTESIS.
-   CALCIFICACIONES CON CARACTERES BENIGNOS EN AMBAS MAMAS.
-  BI-RADS 2 (Según la ACR).
RECOMENDACIONES:
- SUEGERIMOS COMPLEMENTAR EL ESTUDIO CON ECOGRAFÍA MAMARIA ACTUALIZADA DEBIDO AL ANTECEDENTE DE LA PACIENTE Y CONTROLES SEGÚN CRITERIO DEL MÉDICO TRATANTE.